Edad: 57 años
Motivo del estudio: Paciente refiere cirugía de mama axilar derecha
Historia familiar: No
Terapia hormonal: No
FUM: hace 15 años
Número de hijos: 2

MAMOGRAFÍA DIGITALIZADA BILATERAL CRÁNEO-CAUDAL Y MEDIO LATERAL OBLÍCUAS
NO SE OBSERVAN ALTERACIONES CUTÁNEAS NI DEL PEZÓN.
LAS MAMAS ESTÁN COMPUESTAS POR SECTORES DISPERSOS DE DENSIDAD FIBROGLANDULAR, OBSERVÁNDOSE MAYOR CONFLUENCIA ESTROMAL EN AMBOS CUADRANTES SUPEROEXTERNOS (MAMAS TIPO B).
NO SE OBSERVAN CALCIFICACIONES SOSPECHOSAS.
SE VISUALIZAN CALCIFICACIONES PUNTIFORMES AISLADAS EN AMBAS MAMAS.
IMÁGENES NODULARES CON CARACTERES GANGLIONARES EN AMBAS REGIONES PECTOAXILARES.
SIN CAMBIOS SIGNIFICATIVOS CON RESPECTO A MAMOGRAFÍA ANTERIOR.
CONCLUSIÓN:
- CALCIFICACIONES CON CARACTERES BENIGOS EN AMBAS MAMAS.
- BI-RADS 2 (Según la ACR).
RECOMENDACIONES:
- SE SUGIERE CORRELACIÓN CON ECOGRAFÍA MAMARIA Y CONTROL MAMOGRÁFICO ANUAL.